EDAD: 57 años
INDICACIÓN: Cirugía conservadora de mama derecha por Cancer
ANTECEDENTES FAMILIARES: No
TERAPIA HORMONAL: T4
FUM: hace 7 años
NÚMERO DE HIJOS: 0
MAMOGRAFÍA DIGITALIZADA BILATERAL CRÁNEO-CAUDAL Y MEDIO LATERAL OBLÍCUAS
Las mamas están compuestas por sectores dispersos de densidad fibroglandular (ACR tipo b).
En el CSE de la mama derecha, se observa retracción cutánea con distorsión de la arquitectura parenquimatosa, a correlacionar con antecedente quirúrgico.
Se evidencian calcificaciones vasculares incipientes en ambas mamas.
No se visualizan calcificaciones sospechosas de malignidad.
Imágenes nodulares con caracteres ganglionares en la región pectoaxilar izquierda.
CONCLUSIÓN Y VALORACIÓN:
- Área de distorsión parenquimatosa en mama derecha, en probable relación a cambios posquirúrgicos.
- Calcificaciones con caracteres benignos en ambas mamas.
Estudio de RM practicada informa pequeño nódulo en mama izquierda, el cual no logramos delimitar por este método.
- En confrontación mamográfica, ecográfica y RM, corresponde a BI-RADS ® 2 (según la ACR).
RECOMENDACIONES:
- Se sugiere correlación con ecografía mamaria actualizada.